Edad: 57 años
Indicación: Control
Historia familiar: No
Terapia hormonal: T4
Última menstruación: hace 2 meses

MAMOGRAFÍA DIGITAL BILATERAL CRÁNEO-CAUDAL Y MEDIO LATERAL OBLÍCUAS
NO SE OBSERVAN ALTERACIONES CUTÁNEAS NI DEL MAMELÓN.
LAS MAMAS ESTÁN COMPUESTAS POR SECTORES DISPERSOS DE DENSIDAD FIBROGLANDULAR (MAMAS TIPO B).
NO SE OBSERVAN CALCIFICACIONES SOSPECHOSAS.
SE VISUALIZAN CALCIFICACIONES AISLADAS CON CARACTERES DE BENIGNIDAD EN AMBAS MAMAS.
IMÁGENES NODULARES CON CARACTERES GANGLIONARES EN LA REGIÓN PECTOAXILAR DERECHA.
CONCLUSIÓN:
- CALCIFICACIONES CON CARACTERES BENIGNOS EN AMBAS MAMAS.
- BI-RADS 2 (Según la ACR).
RECOMENDACIONES:
- SE SUGIERECORRELACIÓN CON ECOGRAFÍA MAMARIA Y CONTROL MAMOGRÁFICO ANUAL.